EDAD: 50 años
INDICACIÓN: Nódulo en ambas mamas - Control
ANTECEDENTES FAMILIARES: No
TERAPIA HORMONAL: No
FUM: el mes pasado
NÚMERO DE HIJOS: 3
MAMOGRAFÍA DIGITAL BILATERAL CRÁNEO-CAUDAL Y MEDIO LATERAL OBLÍCUAS
NO SE OBSERVAN ALTERACIONES CUTÁNEAS NI DEL MAMELÓN.
LAS MAMAS SE PRESENTAN HETEROGÉNEAMENTE DENSAS QUE PODRÍA OCULTAR ALGUNOS NÓDULOS PEQUEÑOS (MAMAS TIPO C).
EN AMBAS MAMAS IMPRESIONAN ALGUNAS IMÁGENES NODULARES OVALADAS, ISODENSAS Y DE MÁRGENES OSCURECIDOS, QUE MIDEN ENTRE 4 Y 6 MM DE DIÁMETRO MAYOR.
NO SE OBSERVAN CALCIFICACIONES SOSPECHOSAS.
SE EVIDENCIAN CALCIFICACIONES PUNTIFORMES AISLADAS EN AMBAS MAMAS.
IMÁGENES NODULARES CON CARACTERES GANGLIONARES EN LA REGIÓN PECTOAXILAR IZQUIERDA.
SIN CAMBIOS SIGNIFICATIVOS CON RESPECTO A MAMOGRAFÍAS ANTERIORES REALIZADAS EN EL 2018,2019, 2020 Y 2021 EN ESTE MISMO SERVICIO.
CONCLUSIÓN:
- MAMAS CON ÁREAS DENSAS.
- CALCIFICACIONES CON CARACTERES BENIGNOS EN AMBAS MAMAS.
- IMÁGENES NODULARES EN AMBAS MAMAS, LAS CUALES SEGÚN ECOGRAFÍA MAMARIA REALIZADA EN FECHA 11-09-19 CORRESPONDERÍAN, LA DEL LADO DERECHO A QUISTE SIMPLE Y LA DEL IZQUIERDO A FORMACIÓN NODULAR SÓLIDA. BI-RADS 0 (Según la ACR).
RECOMENDACIONES:
- SE SUGIERE CORRELACIÓN CON ECOGRAFÍA MAMARIA ACTUALIZADA Y CONTROLES SEGÚN CRITERIO DEL MÉDICO TRATANTE.